EDAD: 54 años
INDICACIÓN: Control
HISTORIA FAMILIAR: No
TRATAMIENTO HORMONAL: No
ÚLTIMA MENSTRUACIÓN: hace 15 años
HIJOS: 2

MAMOGRAFÍA DIGITAL BILATERAL CRÁNEO-CAUDAL Y MEDIO LATERAL OBLÍCUAS
No se observan alteraciones cutáneas ni del pezón.
Las mamas están compuestas por sectores dispersos de densidad fibroglandular (mamas tipo b).
En el CSE, plano posterior de la mama izquierda, se visualizan dos imágenes nodulares ovaladas, isodensas, circunscritas, de 5 y 6 mm diámetro mayor, con caracteres de ganglios linfáticos intramamarios.
No se observan calcificaciones sospechosas.
Se evidencian calcificaciones puntiformes aisladas en ambas mamas.
Imágenes nodulares con caracteres ganglionares en ambas regiones pectoaxilares.
Sin cambios significativos con respecto a mamografías anteriores.
CONCLUSIÓN:
- Imágenes nodulares con caracteres de GLI en la mama izquierda.
- Calcificaciones con caracteres benignos en ambas mamas.
- Bi-rads 2 (según la ACR).
RECOMENDACIONES:
- Se sugiere control mamográfico anual.